EDAD: 53 años
MOTIVO DEL ESTUDIO: Control
HISTORIA FAMILIAR: No
TERAPIA HORMONAL: No
ÚLTIMA MENSTRUACIÓN: hace 5 años
NÚMERO DE HIJOS: 2

MAMOGRAFÍA DIGITALIZADA BILATERAL CRÁNEO-CAUDAL Y MEDIO LATERAL OBLÍCUAS
No se observan alteraciones cutáneas ni del pezón.
Las mamas están compuestas por sectores dispersos de densidad fibroglandular (ACR tipo b).
Se observan algunas macrocalcificaciones en la unión de cuadrantes superiores de la mama izquierda.
No se visualizan calcificaciones sospechosas de malignidad.
Imágenes nodulares con caracteres ganglionares, en ambas regiones pectoaxilares.
No se cuenta con estudios previos para informe comparativo.
IMPRESIÓN DIAGNÓSTICA Y VALORACIÓN:
- Calcificaciones con caracteres benignos en la mama izquierda.
- BI-RADS ® 2 (según la ACR).
RECOMENDACIONES:
- Se sugiere correlación con ecografía mamaria y control mamográfico anual.